EDAD: 53 años
MOTIVO DEL ESTUDIO: Mastectomía derecha por Cancer en el 2011 – Control
ANTECEDENTES FAMILIARES: No
TRATAMIENTO HORMONAL: No
ÚLTIMA MENSTRUACIÓN: hace 14 años
NÚMERO DE HIJOS: 3

MAMOGRAFÍA DIGITALIZADA IZQUIERDA CRÁNEO-CAUDAL, MEDIO LATERAL OBLÍCUA Y LATERAL ESTRICTA
No se observan alteraciones cutáneas ni del pezón.
La mama está compuesta por sectores dispersos de densidad fibroglandular (tipo b).
No se observan calcificaciones sospechosas.
Se visualizan calcificaciones puntiformes aisladas.
Imágenes nodulares con caracteres ganglionares, en la región pectoaxilar.
CONCLUSIÓN:
- Calcificaciones con caracteres benignos.
- Bi-rads 2 (según la ACR).
RECOMENDACIONES:
- Se sugiere control anual.